EDAD: 47 años
MOTIVO DEL ESTUDIO: Control
HISTORIA FAMILIAR: No
TRATAMIENTO HORMONAL: T4
FUM: hace 4 años
HIJOS: 0
MAMOGRAFÍA DIGITAL BILATERAL CRÁNEO-CAUDAL Y MEDIO LATERAL OBLÍCUAS
NO SE OBSERVAN ALTERACIONES CUTÁNEAS NI DEL MAMELÓN.
LAS MAMAS ESTÁN COMPUESTAS POR SECTORES DISPERSOS DE DENSIDAD FIBROGLANDULAR, OBSERVÁNDOSE MAYOR CONFLUENCIA ESTROMAL EN AMBAS REGIONES RETROAREOLARES (TIPO B).
NO SE OBSERVAN CALCIFICACIONES SOSPECHOSAS.
SE VISUALIZAN CALCIFICACIONES PUNTIFORMES AISLADAS EN AMBAS MAMAS.
IMÁGENES NODULARES CON CARACTERES GANGLIONARES EN AMBAS REGIONES PECTOAXILARES.
CONCLUSIÓN:
- CALCIFICACIONES CON CARACTERES BENIGNOS EN AMBAS MAMAS.
- BI-RADS 2 (Según la ACR).
RECOMENDACIONES:
- SE SUGIERE CORRELACIÓN CON ECOGRAFÍA MAMARIA Y CONTROL ANUAL.